Edad: 50 años
Motivo: Control de calcificaciones
Antecedentes familiares: No
Tratamiento hormonal: No
FUM: el mes pasado
Número de hijos: 2

MAMOGRAFÍA DIGITALIZADA BILATERAL CRÁNEO-CAUDAL Y MEDIO LATERAL OBLÍCUAS
No se observan alteraciones cutáneas ni del pezón.
Las mamas se presentan heterogéneamente densas que podría ocultar algunos nódulos pequeños (ACR tipo c).
Se evidencian calcificaciones vasculares incipientes y puntiformes aisladas en ambas mamas.
Imágenes nodulares con caracteres ganglionares en ambas regiones pectoaxilares.
No se cuenta con estudios previos para informe comparativo.
CONCLUSIÓN Y VALORACIÓN:
- Mamas con áreas densas.
- Calcificaciones en ambas mamas.
- BI-RADS ® 2 (según la ACR).
RECOMENDACIONES:
- Se sugiere correlación con ecografía mamaria debido al patrón mamográfico y con estudios anteriores debido al antecedente de la paciente.